Edad: 70 años
Motivo: Drenaje quirúrgico de ambas mamas según la paciente
Historia familiar: No
Terapia hormonal: No
FUM: hace 20 años
Número de hijos: 0
MAMOGRAFÍA DIGITAL BILATERAL CRÁNEO-CAUDAL Y MEDIO LATERAL OBLÍCUAS
LAS MAMAS ESTÁN COMPUESTAS POR TEJIDO ADIPOSO CASI EN SU TOTALIDAD (MAMAS TIPO A).
EN LA UNIÓN DE CUADRANTES INTERNOS DE LA MAMA DERECHA Y REGIÓN PERIAREOLAR DE LA MAMA IZQUIERDA, SE OBSERVA RETRACCIÓN CUTÁNEA, CON DISTORSIÓN DE LA ARQUITECTURA PARENQUIMATASO EN DICHOS NIVELES, A CORRELACIONAR CON ANTECEDENTE QUIRÚRGICO.
NO SE OBSERVAN CALCIFICACIONES SOSPECHOSAS.
SE EVIDENCIAN CALCIFICACIONES PUNTIFORMES AISLADAS EN AMBAS MAMAS.
IMÁGENES NODULARES CON CARACTERES GANGLIONARES EN LA REGIÓN PECTOAXILAR IZQUIERDA.
CONCLUSIÓN:
- ÁREAS DE DISTORSIÓN PARENQUIMATOSA EN AMBAS MAMAS, EN PROBABLE RELACIÓN A CAMBIOS POSQUIRÚRGICOS.
- CALCIFICACIONES CON CARACTERES BENIGNOS EN AMBAS MAMAS.
- BI-RADS 2 (Según la ACR).
RECOMENDACIONES:
- SE SUGIERE CONTROL MAMOGRÁFICO ANUAL.